Edad: 35 años
Indicación: Primer control mamográfico
Antecedentes familiares: No
Tratamiento hormonal: No
FUM: este mes
Número de hijos: 1
MAMOGRAFÍA DIGITAL BILATERAL CRÁNEO-CAUDAL Y MEDIO LATERAL OBLÍCUAS
NO SE OBSERVAN ALTERACIONES CUTÁNEAS NI DEL MAMELÓN.
LAS MAMAS ESTÁN COMPUESTAS POR SECTORES DISPERSOS DE DENSIDAD FIBROGLANDULAR (TIPO B).
EN EL CSE, PLANO ANTERIOR DE LA MAMA DERECHA, SE VISUALIZA UNA PEQUEÑA IMAGEN NODULAR OVALADA, ISODENSA, CIRCUNSCRIPTA, DE 4 MM DE DIÁMETRO MAYOR, CON CARACTERES DE GANGLIO LINFÁTICO INTRAMAMARIO.
NO SE OBSERVAN CALCIFICACIONES SOSPECHOSAS.
IMÁGENES NODULARES CON CARACTERES GANGLIONARES EN AMBAS REGIONES PECTOAXILARES.
CONCLUSIÓN:
- IMAGEN NODULAR CON CARÁCTER DE GLI EN MAMA DERECHA.-
- BI-RADS 2 (Según la ACR).
RECOMENDACIONES:
- SE SUGIERE CORRELACIÓN CON ECOGRAFÍA MAMARIA Y CONTROLES SEGÚN CRITERIO DEL MÉDICO TRATANTE.